Edad: 40 años
Motivo: Control
Antecedentes familiares: No
Terapia hormonal: ACO
Última menstruación: este mes
Hijos: 3

MAMOGRAFÍA DIGITALIZADA BILATERAL CRÁNEO-CAUDAL Y MEDIO LATERAL OBLÍCUAS
NO SE OBSERVAN ALTERACIONES CUTÁNEAS NI DEL MAMELÓN.
LAS MAMAS SE PRESENTAN HETEROGÉNEAMENTE DENSAS QUE PODRÍAN OCULTAR ALGUNOS NÓDULOS PEQUEÑOS (MAMAS TIPO C).
NO SE OBSERVAN CALCIFICACIONES SOSPECHOSAS.
SE VISUALIZAN CALCIFICACIONES PUNTIFORMES AISLADAS EN AMBAS MAMAS.
EN REGIÓN PECTOAXILAR IZQUIERDA, SE VISUALIZA ESTROMA MAMARIO, COMPATIBLE CON MAMA SUPERNUMERARIA TIPO IV (CLASIFICACIÓN DE KAJAVA).
IMÁGENES NODULARES CON CARACTERES GANGLIONARES EN AMBAS REGIONES PECTOAXILARES.
CONCLUSIÓN:
- MAMAS CON ÁREAS DENSAS.
- CALCIFICACIONES CON CARACTERES BENIGNOS EN AMBAS MAMAS.
- IMAGEN COMPATIBLE CON MAMA AXILAR IZQUIERDA.
- BI-RADS 2 (Según la ACR).
RECOMENDACIONES:
- SE SUGIERE CORRELACIÓN CON ECOGRAFÍA MAMARIA DEBIDO AL PATRÓN MAMOGRÁFICO.